Edad: 59 años
Motivo: Control de nódulo em mama izquierda
Historia familiar: No
Tratamiento hormonal: No
Última menstruación: hace 10 años
Hijos: 7
MAMOGRAFÍA DIGITALIZADA BILATERAL CRÁNEO-CAUDAL Y MEDIO LATERAL OBLÍCUAS
LAS MAMAS ESTÁN COMPUESTAS POR SECTORES DISPERSOS DE DENSIDAD FIBROGLANDULAR, OBSERVÁNDOSE MAYOR CONFLUENCIA ESTROMAL EN AMBOS CUADRANTES SUPEROEXTERNOS (MAMAS TIPO B).
EN LA UNIÓN DE CUADRANTES EXTERNOS, PLANO MEDIO DE LA MAMA IZQUIERDA, IMPRESIONA UNA OPACIDAD NODULAR OVALADA, ISODENSA Y DE MÁRGENES OSCURECIDOS, DE 12 MM DE DIÁMETRO MAYOR.
EN EL CSE, PLANO MEDIO DE LA MAMA DERECHA, SE VISUALIZA UN ÁREA DE ASIMETRÍA FOCAL, LA CUAL PODRÍA CORRESPONDER A UNA SUPERPOSICIÓN ESTROMAL Y REQUERIRÁ DE EVALUACIÓN COMPLEMENTARIA.
NO SE OBSERVAN CALCIFICACIONES SOSPECHOSAS.
IMÁGENES NODULARES CON CARACTERES GANGLIONARES, EN AMBAS REGIONES PECTOAXILARES.
CONCLUSIÓN:
- OPACIDAD NODULAR DE NATURALEZA A DETERMINAR EN MAMA IZQUIERDA.
- ÁREA DE ASIMETRÍA FOCAL EN MAMA DERECHA.
- BI-RADS 0 (Según la ACR). Requerirá de estudio complementario.
RECOMENDACIONES:
- SE SUGIERE ECOGRAFÍA MAMARIA PARA POSTERIOR RECATEGORIZAICÓN.